Edad: 47 años
Indicación: Control de nódulo en mama izquierda
Historia familiar: No
Terapia hormonal: No
FUM: hace 7 años
Número de hijos: 0
MAMOGRAFÍA DIGITALIZADA BILATERAL CRÁNEO-CAUDAL Y MEDIO LATERAL OBLÍCUAS
No se observan alteraciones cutáneas ni del pezón.
Las mamas están compuestas por sectores dispersos de densidad fibroglandular (ACR tipo b).
En la unión de cuadrantes, plano medio de la mama izquierda, se evidencia una imagen nodular ovalada, isodensa, circunscrita, de 8 mm de diámetro mayor, asociada a calcificaciones groseras, en “palomitas de maíz”, compatible con fibroadenoma involutivo calcificado y ya visualizada en mamografía anterior.
No se observan calcificaciones sospechosas.
Imagen nodular visualizada parcialmente, con carácter ganglionar, en la región pectoaxilar derecha.
CONCLUSIÓN:
- Imagen compatible con fibroadenoma calcificado en mama izquierda.
- BI-RADS ® 2 (según la ACR).
RECOMENDACIONES:
- Se sugiere control anual.